Edad: 57 años
Indicación: Control
Historia familiar: No
Tratamiento hormonal: No
FUM: hace 1 año
Hijos: 4

MAMOGRAFÍA DIGITALIZADA BILATERAL CRÁNEO-CAUDAL Y MEDIO LATERAL OBLÍCUAS
No se observan alteraciones cutáneas ni del pezón.
Las mamas están compuestas por sectores dispersos de densidad fibroglandular (ACR tipo b).
En el CSE, plano medio de la mama derecha, se observan calcificaciones groseras, en “palomitas de maíz”, con caracteres de fibroadenoma involutivo calcificado.
Se evidencian calcificaciones puntiformes aisladas en ambas mamas.
No se visualizan calcificaciones sospechosas de malignidad.
Imágenes nodulares con caracteres ganglionares en ambas regiones pectoaxilares, algunos parcialmente visualizados.
No se cuenta con estudios anteriores para informe comparativo.
CONCLUSIÓN Y VALORACIÓN:
- Imagen compatible con fibroadenoma calcificado en mama derecha.
- Calcificaciones con caracteres benignos en ambas mamas.
- BI-RADS ® 2 (según la ACR).
RECOMENDACIONES:
- Se sugiere control anual.